Edad: 61 años
Motivo: Control
Antecedentes familiares: No
Terapia hormonal: T4
Última menstruación: hace 21 años
Número de hijos: 2

MAMOGRAFÍA DIGITALIZADA BILATERAL CRÁNEO-CAUDAL Y MEDIO LATERAL OBLÍCUAS
No se observan alteraciones cutáneas ni del pezón.
Las mamas están compuestas por sectores dispersos de densidad fibroglandular (ACR tipo b).
En el CSE, plano medio de la mama derecha, se visualiza una imagen nodular ovalada, isodensa, circunscrita, de 7 mm de diámetro mayor, con caracteres de ganglio linfático intramamario. Adyacente al mismo, impresiona un área de asimetría focal, ya descrito en mamografía anterior, y el cual requerirá de evaluación complementaria.
Se evidencian calcificaciones puntiformes aisladas en ambas mamas.
No se visualizan calcificaciones sospechosas de malignidad.
Imágenes nodulares con caracteres ganglionares en ambas regiones pectoaxilares.
CONCLUSIÓN Y VALORACIÓN:
- Imagen nodular con carácter de GLI en la mama derecha.
- Área de asimetría focal en mama derecha.
- Calcificaciones con caracteres benignos en ambas mamas.
- BI-RADS ® 0 (según la ACR).
RECOMENDACIONES:
- Se sugiere correlación con ecografía mamaria para posterior recategorización.